Edad: 42 años
Motivo: Implante mamario
Antecedentes familiares: Madre
Tratamiento hormonal: No
FUM: hace 5 años
Número de hijos: 2

MAMOGRAFÍA DIGITAL BILATERAL CRÁNEO-CAUDAL Y MEDIO LATERAL OBLÍCUAS E INCIDENCIAS DE EKLUND
Mamas con prótesis de ubicación retropectoral.
Las mamas están compuestas por sectores dispersos de densidad fibroglandular (mamas tipo c).
Los implantes se presentan íntegros, sin deformaciones ni desplazamientos.
No se evidencian calcificaciones sospechosas.
Se visualizan calcificaciones puntiformes aisladas en ambas mamas.
Las regiones pectoaxilares abarcadas se presentan libres.
Sin cambios significativos con respecto a mamografías anteriores del 2017 y 2018.
CONCLUSIÓN:
-   MAMAS CON PROTESIS.
-   CALCIFICACIONES CON CARACTERES BENIGNOS EN AMBAS MAMAS.
-  BI-RADS 2 (Según la ACR).
RECOMENDACIONES:
- SUERIMOS CORRELACIÓN CON ECOGRAFÍA MAMARIA Y CONTROLES HABITUALES.